Edad: 64 años
Motivo: Control
Antecedentes familiares: No
Terapia hormonal: No
FUM: hace 14 años
Hijos: 4

MAMOGRAFÍA DIGITALIZADA BILATERAL CRÁNEO-CAUDAL Y MEDIO LATERAL OBLÍCUAS
NO SE OBSERVAN ALTERACIONES CUTÁNEAS NI DEL PEZÓN.
LAS MAMAS ESTÁN COMPUESTAS POR TEJIDO ADIPOSO CASI EN SU TOTALIDAD (MAMAS TIPO A).
NO SE OBSERVAN CALCIFICACIONES SOSPECHOSAS.
SE EVIDENCIAN CALCIFICACIONES VASCULARES INCIPIENTES EN AMBAS MAMAS.
IMÁGENES NODULARES CON CARACTERES GANGLIONARES EN AMBAS REGIONES PECTOAXILARES.
SIN CAMBIOS SIGNIFICATIVOS CON RESPECTO A MAMOGRAFÍAS ANTERIORES REALIZADAS EN EL 2017 Y 2018 EN ESTE MISMO SERVICIO.
CONCLUSIÓN:
- CALCIFICACIONES CON CARACTERES BENIGNOS EN AMBAS MAMAS.
- BI-RADS 2 (Según la ACR).
RECOMENDACIONES:
- SE SUGIERE CONTROL MAMOGRÁFICO ANUAL.